Edad: 79 años
Motivo del estudio: Cirugía conservadora de mama derecha por Cancer
Historia familiar: No
Tratamiento hormonal: T4
FUM: hace 42 años
Número de hijos: 0

MAMOGRAFÍA DIGITALIZADA BILATERAL CRÁNEO-CAUDAL Y MEDIO LATERAL OBLÍCUAS
Mamas asimétricas, siendo la de menor tamaño la del lado derecho.
Las mamas están compuestas por sectores dispersos de densidad fibroglandular (ACR tipo b).
En la mama derecha, se visualiza retracción y engrosamiento cutáneo, con distorsión de la arquitectura parenquimatosa en unión de cuadrantes superiores y CSE, asociada a calcificaciones distróficas, a correlacionar con antecedente quirúrgico.
En la mama izquierda, impresionan algunas opacidades nodulares ovaladas, isodensas y de márgenes oscurecidos, una de ellas, con pared parcialmente calcificada, compatible con quiste oleoso.
Se evidencian calcificaciones redondeadas aisladas en ambas mamas.
Se observa retracción cutánea en la región pectoaxilar derecha sin imágenes ganglionares. Imagen nodular visualizado parcialmente, con carácter ganglionar, en la región pectoaxilar derecha.
CONCLUSIÓN:
- Área de distorsión parenquimatosa en mama izquierda, asociada a calcificaciones distróficas, en probable relación a cambios posquirúrgicos.
- Opacidades nodulares en la mama izquierda, sin traducción ecográfica.
- Calcificaciones con caracteres benignos en ambas mamas.
- BI-RADS ® 2 (según la ACR).
RECOMENDACIONES:
- Se sugiere correlación con ecografía mamaria actualizada y control mamográfico anual.